EDAD: 50 años
MOTIVO: Control
HISTORIA FAMILIAR: No
TERAPIA HORMONAL: No
ÚLTIMA MENSTRUACIÓN: hace 5 años
HIJOS: 1

MAMOGRAFÍA DIGITAL BILATERAL CRÁNEO-CAUDAL Y MEDIO LATERAL OBLÍCUAS
NO SE OBSERVAN ALTERACIONES CUTÁNEAS NI DEL MAMELÓN.
LAS MAMAS ESTÁN COMPUESTAS POR SECTORES DISPERSOS DE DENSIDAD FIBROGLANDULAR, OBSERVÁNDOSE MAYOR CONFLUENCIA ESTROMAL EN AMBAS REGIONES RETROAREOLARES (MAMAS TIPO B).
EN EL CSE, PLANO POSTERIOR DE LA MAMA DERECHA, SE VISUALIZA UN ÁREA DE ASIMETRÍA FOCAL, SIN CAMBIOS CON RESPECTO A ESTUDIOS ANTERIORES.
NO SE OBSERVAN CALCIFICACIONES SOSPECHOSAS.
SE VISUALIZAN CALCIFICACIONES PUNTIFORMES AISLADAS EN AMBAS MAMAS.
IMÁGENES NODULARES CON CARACTERES GANGLIONARES EN LA REGIÓN PECTOAXILAR IZQUIERDA.
EN ESTUDIO ACTUAL NO OBSERVAMOS CAMBIOS SIGNIFICATIVOS CON RESPECTO A MAMOGRAFÍAS ANTERIORES REALIZADAS EN EL 2019, 2020 Y 2021 EN ESTE MISMO SERVICIO.
CONCLUSIÓN:
- ÁREA DE ASIMETRÍA FOCAL EN MAMA DERECHA, SIN CAMBIOS.
- CALCIFICACIONES CON CARACTERES BENIGNOS EN AMBAS MAMAS.
- BI-RADS 2 (Según la ACR).
RECOMENDACIONES:
- SE SUGIERE CORRELACIÓN CON ECOGRAFÍA MAMARIA Y CONTROL MAMOGRÁFICO ANUAL.